EDAD: 40 años
INDICACIÓN: Control
HISTORIA FAMILIAR: No
TRATAMIENTO HORMONAL: No
FUM: el mes pasado
NÚMERO DE HIJOS: 1
MAMOGRAFÍA DIGITAL BILATERAL CRÁNEO-CAUDAL Y MEDIO LATERAL OBLÍCUAS
NO SE OBSERVAN ALTERACIONES CUTÁNEAS NI DEL MAMELÓN.-
LAS MAMAS SE PRESENTAN HETEROGÉNEAMENTE DENSAS QUE PODRÍA OCULTAR ALGUNOS NÓDULOS PEQUEÑOS (MAMAS TIPO C).-
EN EL CSE, PLANO POSTERIOR DE LA MAMA DERECHA, SE VISUALIZA UN ÁREA DE ASIMETRÍA FOCAL, DE ASPECTO NODULAR, SUGERENTE DE ESTUDIO COMPLEMENTARIO.-
NO SE OBSERVAN  CALCIFICACIONES SOSPECHOSAS.-
IMÁGENES NODULARES CON CARACTERES GANGLIONARES EN AMBAS REGIONES PECTOAXILARES.-
CONCLUSIÓN:
- MAMAS CON ÁREAS DENSAS.-
- ÁREA DE DENSIDAD FOCAL ASIMÉTRICA EN MAMA IZQUIERDA.-
- BI-RADS 0 (Según la ACR).-
RECOMENDACIONES:
- SE SUGIERE ECOGRAFÍA MAMARIA PARA POSTERIOR RECATEGORIZACIÓN.-